Edad: 56 años
Motivo del estudio: Control
Antecedentes familiares: No
Terapia hormonal: No
Última menstruación: hace 14 años
Hijos: 6
MAMOGRAFÍA DIGITALIZADA BILATERAL CRÁNEO-CAUDAL Y MEDIO LATERAL OBLÍCUAS
NO SE OBSERVAN ALTERACIONES CUTÁNEAS NI DEL PEZÓN.
LAS MAMAS ESTÁN COMPUESTAS POR SECTORES DISPERSOS DE DENSIDAD FIBROGLANDULAR (MAMAS TIPO B).
NO SE OBSERVAN CALCIFICACIONES SOSPECHOSAS.
IMAGEN NODULAR CON CARÁCTER GANGLIONAR, EN LA REGIÓN PECTOAXILAR IZQUIERDA.
CONCLUSIÓN:
- MAMOGRAFÍA DENTRO DE LOS PARÁMETROS NORMALES PARA LA EDAD DE LA PACIENTE.
- BI-RADS 1 (Según la ACR).
RECOMENDACIONES:
- SE SUGIERE CONTROL MAMOGRÁFICO ANUAL.